Edad: 37 años
Motivo del estudio: Primer control mamográfico
Antecedentes familiares: Tía(s)
Terapia hormonal: No
Última menstruación: este mes
Número de hijos: 1
MAMOGRAFÍA DIGITALIZADA BILATERAL CRÁNEO-CAUDAL Y MEDIO LATERAL OBLÍCUAS
No se observan alteraciones cutáneas ni del pezón.
Las mamas son muy densas, lo que disminuye la sensibilidad mamográfica (ACR tipo d).
En ambas mamas impresionan áreas de asimetrías, de aspecto nodular, las cuales requerirán de evaluación complementaria.
No se visualizan calcificaciones sospechosas de malignidad.
Imagen nodular con carácter ganglionar, en la región pectoaxilar izquierda.
No se cuenta con estudios anteriores para informe comparativo.
CONCLUSIÓN Y VALORACIÓN:
- Mamas densas.
- Asimetrías nodulares bilaterales.
- BI-RADS ® 0 (según la ACR). Requerirá de estudio complementario.
RECOMENDACIONES:
- Se sugiere ecografía mamaria para posterior recategorización.